Edad: 46 años
Motivo: Control
Antecedentes familiares: No
Tratamiento hormonal: No
Última menstruación: este mes
Hijos: 2
MAMOGRAFÍA DIGITAL BILATERAL CRÁNEO-CAUDAL Y MEDIO LATERAL OBLÍCUAS
NO SE OBSERVAN ALTERACIONES CUTÁNEAS NI DEL MAMELÓN.
LAS MAMAS SON MUY DENSAS, LO QUE DISMINUYE LA SENSIBILIDAD MAMOGRÁFICA (MAMAS TIPO D).
NO SE OBSERVAN CALCIFICACIONES SOSPECHOSAS.
SE VISUALIZAN CALCIFICACIONES PUNTIFORMES AISLADAS EN AMBAS MAMAS.
IMÁGENES NODULARES CON CARACTERES GANGLIONARES EN AMBAS REGIONES PECTOAXILARES.
CONCLUSIÓN:
- MAMAS DENSAS.
- CALCIFICACIONES CON CARACTERES BENIGNOS EN AMBAS MAMAS.
- BI-RADS 2 (Según la ACR).
RECOMENDACIONES:
- SE SUGIERE ECOGRAFÍA MAMARIA DEBIDO AL PATRÓN MAMOGRÁFICO.